Edad: 65 años
Motivo: Control
Antecedentes familiares: No
Tratamiento hormonal: No
Última menstruación: hace 20 años
Hijos: 2

MAMOGRAFÍA DIGITALIZADA BILATERAL CRÁNEO-CAUDAL Y MEDIO LATERAL OBLÍCUAS
No se observan alteraciones cutáneas ni del pezón.
Las mamas están compuestas por sectores dispersos de densidad fibroglandular (mamas tipo b).
En ambas mamas impresionan algunas opacidades nodulares ovaladas, isodensas y de márgenes oscurecidos, que miden entre 3 y 6 mm de diámetro mayor, ya delimitadas en mamografía anterior.
No se observan calcificaciones sospechosas.
Se visualizan calcificaciones vasculares incipientes y calcificaciones anulares aisladas en ambas mamas.
Imágenes nodulares con caracteres ganglionares, en ambas regiones pectoaxilares.
CONCLUSIÓN:
- Opacidades nodulares de naturaleza a determinar en ambas mamas.
- Calcificaciones con caracteres benignos en ambas mamas.
- Bi-rads 0 (según la ACR). Requerirá de estudio complementario.
RECOMENDACIONES:
- Se sugiere ecografía mamaria para posterior recategorización.